Edad: 52 años
Indicación: Control
Antecedentes familiares: No
Terapia hormonal: No
FUM: hace 13 años
Hijos: 0
MAMOGRAFÍA DIGITALIZADA BILATERAL CRÁNEO-CAUDAL Y MEDIO LATERAL OBLÍCUAS
NO SE OBSERVAN ALTERACIONES CUTÁNEAS NI DEL PEZÓN.
LAS MAMAS ESTÁN COMPUESTAS POR SECTORES DISPERSOS DE DENSIDAD FIBROGLANDULAR (MAMAS TIPO B).
MAMA DERECHA: SE OBSERVAN DOS IMÁGENES NODULARES REDONDEADAS, ISODENSAS, CIRCUNSCRITAS, UNA EN LA UNIÓN DE CUADRANTES, PLANO MEDIO, DE 6 MM, Y LA OTRA, EN EL CSE, PLANO MEDIO, DE 5 MM DE DIÁMETRO MAYOR, ESTA ÚLTIMA CON UNA MACROCALCIFICACIÓN ASOCIADA.
MAMA IZQUIERDA: EN EL CII, PLANO MEDIO, SE VISUALIZA UNA IMAGEN NODULAR OVALADA, ISODENSA, CIRCUNSCRITA, DE 11 MM DE DIÁMETRO MAYOR. EN LA INCIDENCIA MLO, REGIÓN POSTERIOR, SE OBSERVAN AL MENOS TRES IMÁGENES NODULARES OVALADAS, ISODENSAS, CIRCUNSCRITAS, QUE MIDEN ENTRE 3 Y 6 MM DE DIÁMETRO MAYOR, CON CARACTERES DE GANGLIOS LINFÁTICOS INTRAMAMARIOS.
NO SE OBSERVAN CALCIFICACIONES SOSPECHOSAS.
SE EVIDENCIAN CALCIFICACIONES REDONDEADAS AISLADAS EN AMBAS MAMAS.
IMÁGENES NODULARES CON CARACTERES GANGLIONARES EN AMBAS REGIONES PECTOAXILARES.
EN ESTUDIO ACTUAL LAS IMÁGENES NODULARES DESCRITAS, SON DE MENOR TAMAÑO EN REALCIÓN A MAMOGRAFÍA ANTERIOR.
CONCLUSIÓN:
- IMÁGENES NODULARES DE NATURALEZA A DETERMINAR EN AMBAS MAMAS.
- IMÁGENES NODULARES CON CARACTERES DE GLI EN MAMA IZQUIERDA.
- CALCIFICACIONES CON CARACTERES BENIGNOS EN AMBAS MAMAS.
- BI-RADS 0 (Según la ACR). Requerirá de estudio complementario.
RECOMENDACIONES:
- SE SUGIERE ECOGRAFÍA MAMARIA ACTUALIZADA PARA POSTERIOR RECATEGORIZACIÓN.